Edad: 42 años
Indicación: Primer control mamográfico
Antecedentes familiares: Tía(s)
Terapia hormonal: No
FUM: el mes pasado
Hijos: 3

MAMOGRAFÍA DIGITALIZADA BILATERAL CRÁNEO-CAUDAL Y MEDIO LATERAL OBLÍCUAS
No se observan alteraciones cutáneas ni del pezón.
Las mamas están compuestas por sectores dispersos de densidad fibroglandular (tipo b).
En el CSE, plano posterior de la mama derecha, se visualiza una imagen nodular ovalada, isodensa, circunscripta, de 6 mm de diámetro mayor, con caracteres de ganglio linfático intramamario.
No se observan calcificaciones sospechosas.
Imágenes nodulares con caracteres ganglionares, en ambas regiones pectoaxilares.
CONCLUSIÓN:
- Imagen nodular con carácter de GLI en mama derecha.
- Bi-rads 2 (según la ACR).
RECOMENDACIONES:
- Se sugiere control mamográfico anual.